Edad: 51 años
Motivo: Primer control mamográfico
Historia familiar: No
Terapia hormonal: No
FUM: hace 6 años
Hijos: 3
MAMOGRAFÍA DIGITALIZADA BILATERAL CRÁNEO-CAUDAL Y MEDIO LATERAL OBLÍCUAS
No se observan alteraciones cutáneas ni del pezón.
Las mamas están compuestas por sectores dispersos de densidad fibroglandular, observándose mayor confluencia estromal en ambas regiones retroareolares (ACR tipo b).
Se evidencian calcificaciones vasculares incipientes, anulares y puntiformes aisladas en ambas mamas.
No se visualizan calcificaciones sospechosas de malignidad.
Las regiones pectoaxilares abarcadas se presentan libres.
No se cuenta con estudios previos para informe comparativo.
CONCLUSIÓN Y VALORACIÓN:
- Calcificaciones con caracteres benignos en ambas mamas.
- BI-RADS ® 2 (según la ACR).
RECOMENDACIONES:
- Se sugiere correlación con ecografía mamaria y control mamográfico anual.